Edad: 49 años
Indicación: Control
Antecedentes familiares: Tía(s)
Terapia hormonal: T4
Última menstruación: hace 5 meses
Hijos: 1

MAMOGRAFÍA DIGITALIZADA BILATERAL CRÁNEO-CAUDAL Y MEDIO LATERAL OBLÍCUAS
No se observan alteraciones cutáneas ni del pezón.
Las mamas son muy densas, lo que disminuye la sensibilidad mamográfica (ACR tipo d).
Se evidencian calcificaciones puntiformes aisladas en ambas mamas.
No se visualizan calcificaciones sospechosas de malignidad.
Imágenes nodulares con caracteres ganglionares en ambas regiones pectoaxilares.
Sin cambios significativos con respecto a mamografía anterior.
CONCLUSIÓN Y VALORACIÓN:
- Mamas densas.
- Calcificaciones con caracteres benignos en ambas mamas.
- BI-RADS ® 2 (según la ACR).
RECOMENDACIONES:
- Se sugiere correlación con ecografía mamaria debido al patrón mamográfico.